Edad: 64 años
Indicación: Control
Antecedentes familiares: Hermana(s)
Terapia hormonal: No
FUM: hace 14 años
Hijos: 3

MAMOGRAFÍA DIGITALIZADA BILATERAL CRÁNEO-CAUDAL Y MEDIO LATERAL OBLÍCUAS
No se observan alteraciones cutáneas ni del pezón.
Las mamas están compuestas por tejido adiposo casi en su totalidad (ACR tipo a).
En el CSE de la mama derecha, se visualizan dos imágenes nodulares ovaladas, isodensas, circunscritas, una en el plano medio, de 8 mm y la otra en el plano posterior, de 10 mm de diámetro mayor (¿ganglios linfáticos intramamarios?).
Se evidencian calcificaciones vasculares incipientes en ambas mamas.
No se visualizan calcificaciones sospechosas de malignidad.
Imágenes nodulares con caracteres ganglionares, en ambas regiones pectoaxilares.
No se cuenta con estudios previos para informe comparativo.
IMPRESIÓN DIAGNÓSTICA Y VALORACIÓN:
- Imágenes nodulares, de naturaleza a determinar, en la mama derecha.
- Calcificaciones con caracteres benignos en ambas mamas.
- BI-RADS ® 0 (según la ACR). Requerirá de estudio complementario.
RECOMENDACIONES:
- Se sugiere correlación con ecografía mamaria para posterior recategorización.